EDAD: 58 años
INDICACIÓN: Control
ANTECEDENTES FAMILIARES: Tía(s)
TRATAMIENTO HORMONAL: No
FUM: hace 10 años
NÚMERO DE HIJOS: 1
MAMOGRAFÍA DIGITALIZADA BILATERAL CRÁNEO-CAUDAL Y MEDIO LATERAL OBLÍCUAS
No se observan alteraciones cutáneas ni del pezón.
Las mamas se presentan heterogéneamente densas en ambas regiones retroareolares, que podría ocultar algunos nódulos pequeños, el resto de las dos mamas se compone principalmente de tejido adiposo (ACR tipo c).
En la incidencia MLO, región inferior, plano posterior de la mama izquierda, impresiona un área de asimetría, de aspecto nodular, de 4 mm de diámetro, la cual requerirá de evaluación complementaria.
Se evidencian calcificaciones puntiformes aisladas en ambas mamas y una calcificación anular en la mama derecha.
No se visualizan calcificaciones sospechosas de malignidad.
Imágenes nodulares con caracteres ganglionares en ambas regiones pectoaxilares.
No se cuenta con estudios previos para informe comparativo.
CONCLUSIÓN Y VALORACIÓN:
- Mamas con áreas densas.
- Asimetría nodular en la mama izquierda.
- Calcificaciones con caracteres benignos en ambas mamas.
- BI-RADS ® 0 (según la ACR).
RECOMENDACIONES:
- Se sugiere ecografía mamaria para posterior recategorización.